Edad: 43 años
Indicación: Control
Antecedentes familiares: No
Terapia hormonal: No
Última menstruación: este mes
Hijos: 3
MAMOGRAFÍA DIGITALIZADA BILATERAL CRÁNEO-CAUDAL Y MEDIO LATERAL OBLÍCUAS
No se observan alteraciones cutáneas ni del pezón.
Las mamas se presentan heterogéneamente densas que podría ocultar algunos nódulos pequeños (ACR tipo c).
En la incidencia MLO, región superior, plano posterior de la mama izquierda, impresiona un área de asimetría, no descrita en mamografía anterior y la cual requerirá de evaluación complementaria.
No se visualizan calcificaciones sospechosas de malignidad.
Imágenes nodulares con caracteres ganglionares en ambas regiones pectoaxilares.
CONCLUSIÓN Y VALORACIÓN:
- Mamas con áreas densas.
- Área de asimetría en mama izquierda, sin traducción ecográfica.
Ecografía mamaria previa informa microquistes en ambas mamas.
- En confrontación mamográfica y ecográfica, corresponde a BI-RADS ® 2 (según la ACR).
RECOMENDACIONES:
- Se sugiere correlación control anual.